Edad: 63 años
Motivo del estudio: Control
Antecedentes familiares: No
Terapia hormonal: No
FUM: hace 16 años
Número de hijos: 4
MAMOGRAFÍA DIGITALIZADA BILATERAL CRÁNEO-CAUDAL Y MEDIO LATERAL OBLÍCUAS
No se observan alteraciones cutáneas ni del pezón.
Las mamas están compuestas por sectores dispersos de densidad fibroglandular (ACR tipo b).
En el CSE, plano medio de la mama derecha, y en el CII, plano anterior de la mama izquierda, impresionan dos áreas de asimetrías focales, las cuales podrían corresponder a superposición estromal, y requerirán de evaluación complementaria.
En el plano medio de la mama izquierda, se observan al menos dos pequeñas opacidades nodulares redondeadas, isodensas y de márgenes oscurecidos, que miden en promedio 5 mm de diámetro.
Se evidencian calcificaciones vasculares incipientes en ambas mamas.
No se visualizan calcificaciones sospechosas de malignidad.
Imágenes nodulares con caracteres ganglionares, en ambas regiones pectoaxilares.
No se cuenta con estudios anteriores para informe comparativo.
CONCLUSIÓN Y VALORACIÓN:
- Asimetrías focales en ambas mamas.
- Opacidades nodulares de naturaleza a determinar en la mama izquierda.
- Calcificaciones con caracteres benignos en ambas mamas.
- BI-RADS ® 0 (según la ACR). Requerirá de estudio complementario.
RECOMENDACIONES:
- Se sugiere correlación con ecografía mamaria para posterior recategorización.